Edad: 69 años
Indicación: Control
Historia familiar: No
Tratamiento hormonal: T4
FUM: hace 22 años
Número de hijos: 5

MAMOGRAFÍA DIGITALIZADA BILATERAL CRÁNEO-CAUDAL Y MEDIO LATERAL OBLÍCUAS
No se observan alteraciones cutáneas ni del pezón.
Las mamas están compuestas por tejido adiposo casi en su totalidad (ACR tipo a).
Se evidencian calcificaciones vasculares incipientes en ambas mamas.
No se visualizan calcificaciones sospechosas de malignidad.
Imágenes nodulares con caracteres ganglionares en ambas regiones pectoaxilares.
Sin cambios significativos con respecto a mamografía anterior.
CONCLUSIÓN Y VALORACIÓN:
- Calcificaciones con caracteres benignos en ambas mamas.
- BI-RADS ® 2 (según la ACR).
RECOMENDACIONES:
- Se sugiere control mamográfico anual.